Edad: 55 años
Motivo: Nódulo en mama derecha - Control
Historia familiar: No
Tratamiento hormonal: No
FUM: hace 3 años
Hijos: 3

MAMOGRAFÍA DIGITAL BILATERAL CRÁNEO-CAUDAL Y MEDIO LATERAL OBLÍCUAS
No se observan alteraciones cutáneas ni del pezón.
Las mamas están compuestas por sectores dispersos de densidad fibroglandular (mamas tipo b).
No se observan calcificaciones sospechosas.
Se evidencian calcificaciones puntiformes aisladas en ambas mamas.
Imágenes nodulares con caracteres ganglionares en la región pectoaxilar izquierda.
En estudio actual no delimitamos imagen nodular en mama derecha, visualizada en mamografía anterior.
CONCLUSIÓN:
- Calcificaciones con caracteres benignos en ambas mamas.
Ecografía mamaria anterior informa quiste simple en mama derecha.
- Bi-rads 2 (según la ACR).
RECOMENDACIONES:
- Sugerimos correlación con ecografía mamaria actualizada debido al antecedente de la paciente y control mamográfico anual.